Edad: 55 años
Indicación: Control
Antecedentes familiares: No
Terapia hormonal: No
Última menstruación: hace 5 años
Número de hijos: 2

MAMOGRAFÍA DIGITALIZADA BILATERAL CRÁNEO-CAUDAL Y MEDIO LATERAL OBLÍCUAS
No se observan alteraciones cutáneas ni del pezón.
Las mamas se presentan heterogéneamente densas y con patrón micronodular (ACR tipo c).
Se evidencian calcificaciones redondeadas y puntiformes aisladas en ambas mamas.
No se visualizan calcificaciones sospechosas de malignidad.
Imágenes nodulares con caracteres ganglionares en ambas regiones pectoaxilares.
Sin cambios significativos con respecto a mamografía anterior
CONCLUSIÓN Y VALORACIÓN:
- Mamas con áreas densas y patrón micronodular.
- Calcificaciones con caracteres benignos en ambas mamas.
- BI-RADS ® 2 (según la ACR).
RECOMENDACIONES:
- Se sugiere correlación con ecografía mamaria debido al patrón mamográfico y control mamográfico anual.